Edad: 73 años
Motivo del estudio: Control
Historia familiar: No
Tratamiento hormonal: No
Última menstruación: hace 28 años
Hijos: 2

MAMOGRAFÍA DIGITALIZADA BILATERAL CRÁNEO-CAUDAL Y MEDIO LATERAL OBLÍCUAS
No se observan alteraciones cutáneas ni del pezón.
Las mamas están compuestas por sectores dispersos de densidad fibroglandular, observándose mayor confluencia estromal en ambas regiones retroareolares (tipo b).
No se observan calcificaciones sospechosas.
Se visualizan calcificaciones vasculares, anulares y puntiformes difusas en ambas mamas.
Imágenes nodulares con caracteres ganglionares en ambas regiones pectoaxilares.
Sin cambios significativos con respecto a mamografías anteriores.
CONCLUSIÓN:
- Calcificaciones con caracteres benignos en ambas mamas.
- BI-RADS ® 2 (según la ACR).
RECOMENDACIONES:
- Se sugiere control anual.